Edad: 71 años
Motivo: Paciente refiere cirugía de mama derecha - Control
Historia familiar: Prima(s)
Tratamiento hormonal: No
Última menstruación: hace 20 años
Hijos: 4

MAMOGRAFÍA DIGITALIZADA BILATERAL CRÁNEO-CAUDAL Y MEDIO LATERAL OBLÍCUAS
Las mamas están compuestas por sectores dispersos de densidad fibroglandular (mamas tipo b).
En el CSE de la mama derecha, se visualiza retracción cutánea, con ligera distorsión de la arquitectura parenquimatosa, a correlacionar con antecedente quirúrgico.
No se observan calcificaciones sospechosas.
Se evidencian calcificaciones puntiformes aisladas en ambas mamas.
Las regiones pectoaxilares abarcadas se presentan libres.
Sin cambios significativos con respecto a mamografía anterior.
CONCLUSIÓN:
- Área de distorsión parenquimatosa en mama derecha, en probable relación a cambios posquirúrgicos.
- Calcificaciones con caracteres benignos en ambas mamas.
- Bi-rads 2 (según la ACR).
RECOMENDACIONES:
- Se sugiere control anual.